EDAD: 57 años
MOTIVO DEL ESTUDIO: Control
HISTORIA FAMILIAR: No
TRATAMIENTO HORMONAL: No
ÚLTIMA MENSTRUACIÓN: hace 12 años

MAMOGRAFÍA DIGITALIZADA BILATERAL CRÁNEO-CAUDAL Y MEDIO LATERAL OBLÍCUAS
No se observan alteraciones cutáneas ni del pezón.
Las mamas están compuestas por sectores dispersos de densidad fibroglandular (ACR tipo b).
Se evidencian calcificaciones vasculares incipientes en ambas mamas.
No se visualizan calcificaciones sospechosas de malignidad.
Imágenes nodulares con caracteres ganglionares, en ambas regiones pectoaxilares.
No se cuenta con estudios previos para informe comparativo.
IMPRESIÓN DIAGNÓSTICA Y VALORACIÓN:
- Calcificaciones con caracteres benignos en ambas mamas.
- BI-RADS ® 2 (según la ACR).
RECOMENDACIONES:
- Se sugiere correlación con ecografía mamaria y control mamográfico anual.